Edad: 52 años
Motivo: Control
Historia familiar: No
Tratamiento hormonal: No
Última menstruación: hace 7 años
Hijos: 1

MAMOGRAFÍA DIGITALIZADA BILATERAL CRÁNEO-CAUDAL Y MEDIO LATERAL OBLÍCUAS
No se observan alteraciones cutáneas ni del pezón.
Las mamas están compuestas por sectores dispersos de densidad fibroglandular (ACR tipo b).
No se visualizan calcificaciones sospechosas de malignidad.
Se evidencian calcificaciones vasculares incipientes y puntiformes aisladas en ambas mamas.
Imágenes nodulares con caracteres ganglionares en ambas regiones pectoaxilares.
No se cuenta con estudios previos para informe comparativo.
CONCLUSIÓN:
- Calcificaciones con caracteres benignos en ambas mamas.
- BI-RADS ® 2 (según la ACR).
RECOMENDACIONES:
- Se sugiere control anual.